Edad: 57 años
Motivo del estudio: Control
Historia familiar: No
Tratamiento hormonal: No
FUM: hace 17 años
Número de hijos: 8
MAMOGRAFÍA DIGITAL BILATERAL CRÁNEO-CAUDAL Y MEDIO LATERAL OBLÍCUAS
NO SE OBSERVAN ALTERACIONES CUTÁNEAS.
LAS MAMAS SE PRESENTAN HETEROGÉNEAMENTE DENSAS QUE PODRÍA OCULTAR ALGUNOS NÓDULOS PEQUEÑOS (MAMAS TIPO C).
NO SE OBSERVAN CALCIFICACIONES SOSPECHOSAS.
SE EVIDENCIAN CALCIFICACIONES VASCULARES INCIPIENTES Y PUNTIFORMES AISLADAS EN AMBAS MAMAS Y UNA REDONDEADA EN LA MAMA IZQUIERDA.
IMÁGENES NODULARES CON CARACTERES GANGLIONARES EN AMBAS REGIONES PECTOAXILARES.
EN ESTUDIO ACTUAL NO DELIMITAMOS ÁREA DE ASIMETRÍA FOCAL EN MAMA IZQUIERDA, DESCRITA EN MAMOGRAFÍA ANTERIOR DE FECHA 21-10-20.
CONCLUSIÓN:
- MAMAS CON ÁREAS DENSAS.
- CALCIFICACIONES CON CARACTERES BENIGNOS EN AMBAS MAMAS.
- BI-RADS 2 (Según la ACR).
RECOMENDACIONES:
- SE SUGIERE CORRELACIÓN CON ECOGRAFÍA MAMARIA DEBIDO AL PATRÓN MAMOGRÁFICO.